Edad: 54 años
Motivo del estudio: Control
Historia familiar: No
Terapia hormonal: No
FUM: hace 6 años
Número de hijos: 0
MAMOGRAFÍA DIGITAL BILATERAL CRÁNEO-CAUDAL Y MEDIO LATERAL OBLÍCUAS
NO SE OBSERVAN ALTERACIONES CUTÁNEAS NI DEL MAMELÓN.
LAS MAMAS ESTÁN COMPUESTAS POR SECTORES DISPERSOS DE DENSIDAD FIBROGLANDULAR (MAMAS TIPO B).
EN LA MAMA DERECHA SE VISUALIZAN DOS IMÁGENES NODULARES OVALADAS, ISODENSAS, CIRCUNSCRITAS, UNA EN LA UNIÓN DE CUADRANTES INFERIORES, PLANO MEDIO, DE 16 MM Y LA OTRA EN EL CSE, PLANO POSTERIOR, DE 7 MM DE DIÁMETRO MAYOR, YA VISUALIZADAS EN ESTUDIOS SIMILARES ANTERIORES.
NO SE OBSERVAN CALCIFICACIONES SOSPECHOSAS.
SE EVIDENCIAN CALCIFICACIONES PUNTIFORMES AISLADAS EN AMBAS MAMAS.
IMÁGENES NODULARES CON CARACTERES GANGLIONARES EN AMBAS REGIONES PECTOAXILARES.
SIN CAMBIOS SIGNIFICATIVOS CON RESPECTO A MAMOGRAFÍAS ANTERIORES REALIZADAS EN EL 2017 Y 2018.
CONCLUSIÓN:
- IMÁGENES NODULARES DE NATURALEZA A DETERMINAR EN MAMA DERECHA, YA VISUALIZADAS EN ESTUDIOS ANTERIORES Y SIN CAMBIOS.
- CALCIFICACIONES CON CARACTERES BENIGNOS EN AMBAS MAMAS.
- BI-RADS 0 (Según la ACR). Requerirá de imágenes adicionales.
RECOMENDACIONES:
- SE SUGIERE CORRELACIÓN CON ECOGRAFÍAS MAMARIAS ANTERIORES Y/O ECOGRAFÍA ACTUALIZADA PARA POSTERIOR RECATEGORIZACIÓN.